EDAD: 59 años
MOTIVO DEL ESTUDIO: Control
HISTORIA FAMILIAR: No
TRATAMIENTO HORMONAL: No
FUM: hace 9 años
NÚMERO DE HIJOS: 0
MAMOGRAFÍA DIGITAL BILATERAL CRÁNEO-CAUDAL Y MEDIO LATERAL OBLÍCUAS
NO SE OBSERVAN ALTERACIONES CUTÁNEAS NI DEL MAMELÓN.
LAS MAMAS ESTÁN COMPUESTAS POR SECTORES DISPERSOS DE DENSIDAD FIBROGLANDULAR, OBSERVÁNDOSE MAYOR CONFLUENCIA ESTROMAL EN AMBAS REGIONES RETROAREOLARES (TIPO B).
NO SE OBSERVAN CALCIFICACIONES SOSPECHOSAS.
SE VISUALIZAN CALCIFICACIONES PUNTIFORMES AISLADAS EN AMBAS MAMAS.
IMÁGENES NODULARES CON CARACTERES GANGLIONARES EN AMBAS REGIONES PECTOAXILARES.
SE OBSERVA UNA LIGERA DISMINUCIÓN DE LA DENSIDAD MAMARIA EN RELACIÓN A MAMOGRAFÍAS ANTERIORES REALIZADAS EN EL 2017 Y 2019 EN ESTE MISMO SERVICIO.
CONCLUSIÓN:
- CALCIFICACIONES CON CARACTERES BENIGNOS EN AMBAS MAMAS.
- BI-RADS 2 (Según la ACR).
RECOMENDACIONES:
- SE SUGIERE CORRELACIÓN CON ECOGRAFÍA MAMARIA Y CONTROLES HABITUALES.